Edad: 42 años
Motivo del estudio: Primer control mamográfico
Antecedentes familiares: No
Tratamiento hormonal: No
Última menstruación: este mes
Hijos: 2

MAMOGRAFÍA DIGITALIZADA BILATERAL CRÁNEO-CAUDAL Y MEDIO LATERAL OBLÍCUAS
No se observan alteraciones cutáneas ni del pezón.
Las mamas se presentan heterogéneamente densas que podría ocultar algunos nódulos pequeños (ACR tipo c).
No se visualizan calcificaciones sospechosas de malignidad.
Imágenes nodulares con caracteres ganglionares en ambas regiones pectoaxilares.
No se cuenta con estudios previos para informe comparativo.
CONCLUSIÓN Y VALORACIÓN:
- Mamas con áreas densas.
- BI-RADS ® 1 (según la ACR).
RECOMENDACIONES:
- Se sugiere correlación con ecografía mamaria debido al patrón mamográfico.